Edad: 71 años
Indicación: Control
Historia familiar: No
Terapia hormonal: No
Última menstruación: hace 21 años
Hijos: 1

MAMOGRAFÍA DIGITAL BILATERAL CRÁNEO-CAUDAL Y MEDIO LATERAL OBLÍCUAS
NO SE OBSERVAN ALTERACIONES CUTÁNEAS NI DEL MAMELÓN.
LAS MAMAS SE PRESENTAN HETEROGÉNEAMENTE DENSAS EN AMBOS CUADRANTES SUPEROEXTERNOS, MÁS ACENTUADO DEL LADO IZQUIERDO, QUE PODRÍAN OCULTAR ALGUNOS NÓDULOS PEQUEÑOS, EL RESTO DE LAS DOS MAMAS SE COMPONE DE TEJIDO ADIPOSO (MAMAS TIPO C).
NO SE OBSERVAN CALCIFICACIONES SOSPECHOSAS.
SE VISUALIZAN CALCIFICACIONES VASCULARES INCIPIENTES Y PUNTIFORMES AISLADAS EN AMBAS MAMAS.
LAS REGIONES PECTOAXILARES ABARCADAS SE PRESENTAN LIBRES.
SIN CAMBIOS SIGNIFICATIVOS CON RESPECTO A MAMOGRAFÍA ANTERIOR REALIZADA EN FECHA 18-02-21 EN ESTE MISMO SERVICIO.
CONCLUSIÓN:
- MAMAS CON ÁREAS DENSAS.
- CALCIFICACIONES CON CARACTERES BENIGNOS EN AMBAS MAMAS.
- BI-RADS 2 (Según la ACR).
RECOMENDACIONES:
- SE SUGIERE CORRELACIÓN CON ECOGRAFÍA MAMARIA DEBIDO AL PATRÓN MAMOGRÁFICO.